Edad: 42 años
Indicación: Control
Antecedentes familiares: No
Terapia hormonal: No
Última menstruación: hace 11 meses
Hijos: 2

MAMOGRAFÍA DIGITALIZADA BILATERAL CRÁNEO-CAUDAL Y MEDIO LATERAL OBLÍCUAS
No se observan alteraciones cutáneas ni del pezón.
Las mamas se presentan heterogéneamente densas que podría ocultar algunos nódulos pequeños (ACR tipo c).
Se visualizan calcificaciones redondeadas aisladas en ambas mamas.
No se observan calcificaciones sospechosas de malignidad.
Imágenes nodulares con caracteres ganglionares en ambas regiones pectoaxilares.
Sin cambios significativos con respecto a mamografía anterior.
IMPRESIÓN DIAGNÓSTICA Y VALORACIÓN:
- Mamas con áreas densas.
- Calcificaciones con caracteres benignos en ambas mamas.
- BI-RADS ® 2 (según la ACR).
RECOMENDACIONES:
- Se sugiere correlación con ecografía mamaria debido al patrón mamográfico.